Edad: 65 años
Motivo del estudio: Control
Historia familiar: No
Tratamiento hormonal: No
FUM: hace 19 años
Número de hijos: 5

MAMOGRAFÍA DIGITALIZADA BILATERAL CRÁNEO-CAUDAL Y MEDIO LATERAL OBLÍCUAS
NO SE OBSERVAN ALTERACIONES CUTÁNEAS NI DEL PEZÓN.
LAS MAMAS ESTÁN COMPUESTAS POR SECTORES DISPERSOS DE DENSIDAD FIBROGLANDULAR (TIPO B).
EN EL CSE, PLANO MEDIO DE LA MAMA DERECHA, SE VISUALIZA UNA IMAGEN NODULAR OVALADA, ISODENSA, CIRCUNSCRIPTA, DE 6 MM DE DIÁMETRO MAYOR, CON CARACTERES DE GANGLIO LINFÁTICO INTRAMAMARIO.
NO SE OBSERVAN CALCIFICACIONES SOSPECHOSAS.
SE EVIDENCIAN CALCIFICACIONES VASCULARES INCIPIENTES EN AMBAS MAMAS.
IMÁGENES NODULARES CON CARACTERES GANGLIONARES EN AMBAS REGIONES PECTOAXILARES.
CONCLUSIÓN:
- IMAGEN NODULAR CON CARÁCTER DE GLI EN MAMA DERECHA.
- CALCIFICACIONES CON CARACTERES BENIGOS EN AMBAS MAMAS.
- BI-RADS 2 (Según la ACR).
RECOMENDACIONES:
- SE SUGIERE CONTROL MAMOGRÁFICO ANUAL.